Edad: 57 años
Indicación: Primer control mamográfico
Historia familiar: Madre
Terapia hormonal: No
FUM: hace 15 años
Hijos: 5
MAMOGRAFÍA DIGITALIZADA BILATERAL CRÁNEO-CAUDAL Y MEDIO LATERAL OBLÍCUAS
No se observan alteraciones cutáneas ni del pezón.
Las mamas se presentan heterogéneamente densas que podría ocultar algunos nódulos pequeños, observándose mayor confluencia estromal en ambas regiones retroareolares (ACR tipo c).
Se evidencian calcificaciones vasculares incipientes en ambas mamas.
No se visualizan calcificaciones sospechosas de malignidad.
Imágenes nodulares visualizados parcialmente, con caracteres ganglionares, en ambas regiones pectoaxilares.
No se cuenta con estudios previos para informe comparativo.
CONCLUSIÓN Y VALORACIÓN:
- Mamas con áreas densas.
- Calcificaciones con caracteres benignos en ambas mamas.
- BI-RADS ® 2 (según la ACR).
RECOMENDACIONES:
- Se sugiere correlación con ecografía mamaria debido al patrón mamográfico y control mamográfico anual.